Edad: 45 años
Motivo del estudio: Control
Historia familiar: No
Tratamiento hormonal: No
Última menstruación: este mes
Número de hijos: 1
MAMOGRAFÍA DIGITAL BILATERAL CRÁNEO-CAUDAL Y MEDIO LATERAL OBLÍCUAS
NO SE OBSERVAN ALTERACIONES CUTÁNEAS NI DEL PEZÓN.
LAS MAMAS ESTÁN COMPUESTAS POR SECTORES DISPERSOS DE DENSIDAD FIBROGLANDULAR (MAMAS TIPO B).
EN EL CSE, PLANO POSTERIOR DE LA MAMA DERECHA, SE VISUALIZA UNA PEQUEÑA IMAGEN NODULAR REDONDEADA, ISODENSA, CIRCUNSCRITA, DE 4 MM DE DIÁMETRO, CON CARACTERES DE GANGLIO LINFÁTICO INTRAMAMARIO.
NO SE OBSERVAN CALCIFICACIONES SOSPECHOSAS.
SE EVIDENCIAN CALCIFICACIONES PUNTIFORMES AISLADAS EN AMBAS MAMAS.
LAS REGIONES PECTOAXILARES ABARCADAS SE PRESENTAN LIBRES.
SIN CAMBIOS SIGNIFICATIVOS CON RESPECTO A MAMOGRAFÍA ANTERIOR.
CONCLUSIÓN:
- IMAGEN NODULAR CON CARÁCTER DE GLI EN MAMA DERECHA.
- CALCIFICACIONES CON CARACTERES BENIGNOS EN AMBAS MAMAS.
- BI-RADS 2 (Según la ACR).
RECOMENDACIONES:
- SE SUGIERE CONTROL MAMOGRÁFICO ANUAL.